EDAD: 51 años
MOTIVO: Control
ANTECEDENTES FAMILIARES: No
TRATAMIENTO HORMONAL: No
FUM: este mes
HIJOS: 1
MAMOGRAFÍA DIGITALIZADA BILATERAL CRÁNEO-CAUDAL Y MEDIO LATERAL OBLÍCUAS
No se observan alteraciones cutáneas ni del pezón.
Las mamas se presentan heterogéneamente densas que podría ocultar algunos nódulos pequeños (ACR tipo c).
En ambas mamas impresionan algunas opacidades nodulares ovaladas, isodensas y de márgenes oscurecidos, que miden entre 5 y 8 mm de diámetro mayor, ya visualizadas en mamografía anterior.
No se observan calcificaciones sospechosas.
Se visualizan calcificaciones puntiformes aisladas en ambas mamas.
Imágenes nodulares visualizados parcialmente, con caracteres ganglionares, en la región pectoaxilar izquierda.
IMPRESIÓN DIAGNÓSTICA Y VALORACIÓN:
- Mamas con áreas densas.
- Opacidades nodulares en ambas mamas, las cuales, según última ecografía mamaria con la que contamos, corresponderían a quistes simples.
- Calcificaciones con caracteres benignos en ambas mamas.
- BI-RADS ® 2 (según la ACR).
RECOMENDACIONES:
- Se sugiere correlación con ecografía mamaria actualizada y control mamográfico anual.